Edad: 66 años
Indicación: Paciente refiere cirugía de mama izquierda por microcalcificaciones
Antecedentes familiares: No
Terapia hormonal: No
Última menstruación: hace 18 años
Número de hijos: 2

MAMOGRAFÍA DIGITALIZADA BILATERAL CRÁNEO-CAUDAL Y MEDIO LATERAL OBLÍCUAS
Las mamas se presentan heterogéneamente densas que podría ocultar algunos nódulos pequeños (mamas tipo c).
No se observan calcificaciones sospechosas.
Se visualizan calcificaciones vasculares incipientes y puntiformes difusas en ambas mamas.
Imágenes nodulares con caracteres ganglionares en ambas regiones pectoaxilares.
CONCLUSIÓN:
- Mamas con áreas densas.
- Calcificaciones con caracteres benignos en ambas mamas.
- Bi-rads 2 (según la ACR).
RECOMENDACIONES:
- Se sugiere correlación con estudios anteriores y con ecografía mamaria debido al patrón mamográfico y al antecedente de la paciente.